EDAD: 41 años
INDICACIÓN: Paciente refiere antecedente de nódulo en la mama izquierda
ANTECEDENTES FAMILIARES: No
TRATAMIENTO HORMONAL: No
FUM: el mes pasado
HIJOS: 10

MAMOGRAFÍA DIGITALIZADA BILATERAL CRÁNEO-CAUDAL Y MEDIO LATERAL OBLÍCUAS
Las mamas se presentan heterogéneamente densas que podría ocultar algunos nódulos pequeños (mamas tipo c).
Llama la atención en la mama izquierda, engrosamiento trabecular y la presencia de calcificaciones con tendencia a la agrupación, las cuales requerirán de evaluación complementaria.
Se visualizan calcificaciones difusas en ambas mamas, más numerosas en la mama izquierda.
Imágenes nodulares con caracteres ganglionares en ambas regiones pectoaxilares, algunos parcialmente visualizados.
CONCLUSIÓN:
- Mamas con áreas densas.
- Calcificaciones sospechosas en la mama izquierda.
- Bi-rads 0 (según la ACR). Requerirá de estudios complementarios.
RECOMENDACIONES:
- Se sugiere ecografía mamaria debido al patrón mamográfico e incidencias con magnificación de la mama izquierda para mejor caracterización de las calcificaciones y posterior recategorización.